Edad: 69 años
Indicación: Control
Historia familiar: Madre
Terapia hormonal: No
FUM: hace 22 años
Número de hijos: 3
MAMOGRAFÍA DIGITAL BILATERAL CRÁNEO-CAUDAL Y MEDIO LATERAL OBLÍCUAS
NO SE OBSERVAN ALTERACIONES CUTÁNEAS NI DEL PEZÓN.
LAS MAMAS ESTÁN COMPUESTAS POR SECTORES DISPERSOS DE DENSIDAD FIBROGLANDULAR (MAMAS TIPO B).
NO SE OBSERVAN CALCIFICACIONES SOSPECHOSAS.
SE VISUALIZAN CALCIFICACIONES VASCULARES INCIPIENTES Y ANULARES AISLADAS EN AMBAS MAMAS.
IMÁGENES NODULARES CON CARACTERES GANGLIONARES EN AMBAS REGIONES PECTOAXILARES.
SIN CAMBIOS SIGNIFICATIVOS CON RESPECTO A MAMOGRAFÍAS ANTERIORES
CONCLUSIÓN:
- CALCIFICACIONES CON CARACTERES BENIGNOS EN AMBAS MAMAS.
- BI-RADS 2 (Según la ACR).
RECOMENDACIONES:
- SE SUGIERE CONTROL MAMOGRÁFICO ANUAL.